Edad: 64 años
Motivo: Control
Historia familiar: No
Terapia hormonal: No
FUM: hace 19 años
Hijos: 4
MAMOGRAFÍA DIGITALIZADA BILATERAL CRÁNEO-CAUDAL Y MEDIO LATERAL OBLÍCUAS
No se observan alteraciones cutáneas ni del pezón.
Las mamas están compuestas por tejido adiposo casi en su totalidad (ACR tipo a).
Se evidencian calcificaciones vasculares incipientes en ambas mamas.
No se visualizan calcificaciones sospechosas de malignidad.
Imagen nodular visualizado parcialmente, con carácter ganglionar, en la región pectoaxilar derecha.
No se cuenta con estudios previos para informe comparativo.
IMPRESIÓN DIAGNÓSTICA Y VALORACIÓN:
- Calcificaciones con caracteres benignos en ambas mamas.
- BI-RADS ® 2 (según la ACR).
RECOMENDACIONES:
- Se sugiere control mamográfico anual.